Edad: 40 años
Indicación: Primer control mamográfico
Antecedentes familiares: No
Terapia hormonal: ACO
Última menstruación: el mes pasado
Hijos: 0
MAMOGRAFÍA DIGITALIZADA BILATERAL CRÁNEO-CAUDAL Y MEDIO LATERAL OBLÍCUAS
NO SE OBSERVAN ALTERACIONES CUTÁNEAS NI DEL PEZÓN.
LAS MAMAS ESTÁN COMPUESTAS POR SECTORES DISPERSOS DE DENSIDAD FIBROGLANDULAR (MAMAS TIPO B).
NO SE OBSERVAN CALCIFICACIONES SOSPECHOSAS.
EN LA REGIÓN PECTOAXILAR DERECHA, IMPRESIONA ESTROMA MAMARIO ESCASO, COMPATIBLE CON MAMA SUPERNUMERARIA TIPO IV (CLASIFICACIÓN DE KAJAVA).
IMÁGENES NODULARES CON CARACTERES GANGLIONARES EN AMBAS REGIONES PECTOAXILARES.
CONCLUSIÓN:
- IMAGEN SUGERENTE DE MAMA AXILAR DERECHA.
- BI-RADS 1 (Según la ACR).
RECOMENDACIONES:
- SE SUGIERE CORRELACIÓN CON ECOGRAFÍA MAMARIA Y CONTROL MAMOGRÁFICO ANUAL.